EDAD: 43 años
INDICACIÓN: Primer control mamográfico
ANTECEDENTES FAMILIARES: No
TERAPIA HORMONAL: No
FUM: este mes
HIJOS: 0

MAMOGRAFÍA DIGITAL BILATERAL CRÁNEO-CAUDAL Y MEDIO LATERAL OBLÍCUAS
NO SE OBSERVAN ALTERACIONES CUTÁNEAS. IMPRESIONA PEZÓN UMBILICADO BILATERAL.-
LAS MAMAS SE PRESENTAN HETEROGÉNEAMENTE DENSAS QUE PODRÍA OCULTAR ALGUNOS NÓDULOS PEQUEÑOS (MAMAS TIPO C).-
EN AMBAS MAMAS SE OBSERVAN ALGUNAS OPACIDADES NODULARES OVALADAS, ISODENSAS Y DE MÁRGENES OSCURECIDOS DEBIDO A LA SUPERPOSICIÓN DE TEJIDO GLANDULAR MAMARIO, LAS CUALES REQUERIRÁN DE EVALUACIÓN ECOGRÁFICA COMPLEMENTARIA.-
NO SE OBSERVAN  CALCIFICACIONES SOSPECHOSAS.-
IMÁGENES NODULARES VISUALIZADAS PARCIALMENTE, CON CARACTERES GANGLIONARES, EN AMBAS REGIONES PECTOAXILARES.-
CONCLUSIÓN:
- MAMAS CON ÁREAS DENSAS.-
- OPACIDADES NODULARES DE NATURALEZA A DETERMINAR EN AMBAS MAMAS.-
- BI-RADS 0 (Según la ACR). Requerirá de estudio complementario.-
RECOMENDACIONES:
- SE SUGIERE ECOGRAFÍA MAMARIA PARA POSTERIOR RECATEGORIZACIÓN.-